Edad: 60 años
Indicación: Control
Historia familiar: Hermana(s)
Tratamiento hormonal: No
FUM: hace 14 años
Número de hijos: 3
MAMOGRAFÍA DIGITALIZADA BILATERAL CRÁNEO-CAUDAL Y MEDIO LATERAL OBLÍCUAS
No se observan alteraciones cutáneas ni del pezón.
Las mamas están compuestas por sectores dispersos de densidad fibroglandular (ACR tipo b).
En el CSE, plano posterior ambas mamas, se observan dos imágenes nodulares ovaladas, isodensas, circunscritas, la del lado derecho mide 4 mm de diámetro y la del izquierdo 6 mm de diámetro mayor, con caracteres de ganglios linfáticos intramamarios.
Se evidencian calcificaciones vasculares incipientes y puntiformes aisladas en ambas mamas.
No se visualizan calcificaciones sospechosas de malignidad.
Imágenes nodulares con caracteres ganglionares en ambas regiones pectoaxilares.
Sin cambios significativos con respecto a mamografía anterior.
CONCLUSIÓN Y VALORACIÓN:
- Imágenes nodulares con caracteres de GLI en ambas mamas.
- Calcificaciones con caracteres benignos en ambas mamas.
- BI-RADS ® 2 (según la ACR).
RECOMENDACIONES:
- Se sugiere control mamográfico anual.